EDAD: 37 años
MOTIVO DEL ESTUDIO: Control
HISTORIA FAMILIAR: Tía(s)
TERAPIA HORMONAL: No
ÚLTIMA MENSTRUACIÓN: este mes
HIJOS: 0

MAMOGRAFÍA DIGITALIZADA BILATERAL CRÁNEO-CAUDAL Y MEDIO LATERAL OBLÍCUAS
No se observan alteraciones cutáneas ni del pezón.
Las mamas están compuestas por sectores dispersos de densidad fibroglandular (ACR tipo b).
En el CII, plano medio de la mama derecha, impresiona un área de asimetría focal, la cual requerirá de evaluación complementaria.
No se visualizan calcificaciones sospechosas de malignidad.
Imágenes nodulares con caracteres ganglionares, en la región pectoaxilar derecha.
No se cuenta con estudios previos para informe comparativo.
CONCLUSIÓN Y VALORACIÓN:
- Área de asimetría focal en mama derecha.
- BI-RADS ® 0 (según la ACR). Requerirá de estudio complementario.
RECOMENDACIONES:
- Se sugiere correlación con ecografía mamaria para posterior recategorización.